Edad: 64 años
Motivo del estudio: Control
Historia familiar: No
Terapia hormonal: No
Última menstruación: hace 13 años
Número de hijos: 3

MAMOGRAFÍA DIGITALIZADA BILATERAL CRÁNEO-CAUDAL Y MEDIO LATERAL OBLÍCUAS
NO SE OBSERVAN ALTERACIONES CUTÁNEAS NI DEL PEZÓN.
LAS MAMAS ESTÁN COMPUESTAS POR SECTORES DISPERSOS DE DENSIDAD FIBROGLANDULAR (MAMAS TIPO B).
NO SE OBSERVAN CALCIFICACIONES SOSPECHOSAS.
SE VISUALIZAN CALCIFICACIONES AISLADAS CON CARACTERES DE BENIGNIDAD EN AMBAS MAMAS.
LAS REGIONES PECTOAXILARES ABARCADAS SE PRESENTAN LIBRES.
EN ESTUDIO ACTUAL IMPRESIONA UNA LIGERA DISMINUCIÓN DE LA DENSIDAD MAMARIA EN COMPARACIÓN CON MAMOGRAFÍA ANTERIOR.
CONCLUSIÓN:
- CALCIFICACIONES CON CARACTERES BENIGNOS EN AMBAS MAMAS.
- BI-RADS 2 (Según la ACR).
RECOMENDACIONES:
- SE SUGIERE CONTROL MAMOGRÁFICO ANUAL.